EDAD: 59 años
MOTIVO: Control
ANTECEDENTES FAMILIARES: No
TERAPIA HORMONAL: No
ÚLTIMA MENSTRUACIÓN: hace 6 años
HIJOS: 2

MAMOGRAFÍA DIGITAL BILATERAL CRÁNEO-CAUDAL Y MEDIO LATERAL OBLÍCUAS
NO SE OBSERVAN ALTERACIONES CUTÁNEAS NI DEL MAMELÓN.-
LAS MAMAS ESTÁN COMPUESTAS POR TEJIDO ADIPOSO CASI EN SU TOTALIDAD (TIPO A).
NO SE OBSERVAN CALCIFICACIONES SOSPECHOSAS.
SE EVIDENCIAN CALCIFICACIONES VASCULARES INCIPIENTES EN AMBAS MAMAS.-
IMÁGENES NODULARES CON CARACTERES GANGLIONARES EN AMBAS REGIONES PECTOAXILARES.
CONCLUSIÓN:
- CALCIFICACIONES CON CARACTERES BENIGNOS EN AMBAS MAMAS.-
- BI-RADS 2 (Según la ACR).
RECOMENDACIONES:
- SE SUGIERE CONTROL ANUAL.